Edad: 43 años
Indicación: Paciente refiere antecedente de nódulo en mama derecha
Antecedentes familiares: No
Terapia hormonal: No
FUM: este mes
Número de hijos: 1

MAMOGRAFÍA DIGITALIZADA BILATERAL CRÁNEO-CAUDAL Y MEDIO LATERAL OBLÍCUAS
Las mamas están compuestas por sectores dispersos de densidad fibroglandular (mamas tipo b).
En la región retroareolar de la mama derecha, impresiona ligera distorsión de la arquitectura parenquimatosa, la cual requerirá de evaluación complementaria.
No se observan calcificaciones sospechosas.
Se visualizan calcificaciones aisladas, con caracteres de benignidad, en ambas mamas.
Imágenes nodulares con caracteres ganglionares, en ambas regiones pectoaxilares.
CONCLUSIÓN:
- Área de distorsión parenquimatosa retroareolar derecha.
- Calcificaciones con caracteres benignos en ambas mamas.
- Bi-rads 0 (según la ACR). Requerirá de estudio complementario.
RECOMENDACIONES:
- Se sugiere ecografía mamaria para posterior recategorización y controles según criterio del médico tratante.